Edad: 44 años
Indicación: Control
Antecedentes familiares: No
Terapia hormonal: No
Última menstruación: este mes
Número de hijos: 3

MAMOGRAFÍA DIGITAL BILATERAL CRÁNEO-CAUDAL Y MEDIO LATERAL OBLÍCUAS
NO SE OBSERVAN ALTERACIONES CUTÁNEAS NI DEL MAMELÓN.
LAS MAMAS SE PRESENTAN HETEROGÉNEAMENTE DENSAS QUE PODRÍA OCULTAR ALGUNOS NÓDULOS PEQUEÑOS (MAMAS TIPO C).
NO SE OBSERVAN CALCIFICACIONES SOSPECHOSAS.
SE VISUALIZAN CALCIFICACIONES PUNTIFORMES AISLADAS EN AMBAS MAMAS Y VASCULARES INCIPIENTES Y UNA CALCIFICACIÓN GROSERA EN LA MAMA DERECHA
LAS REGIONES PECTOAXILARES ABARCADAS SE PRESENTAN LIBRES.
SE OBSERVA UNA LIGERA DISMINUCIÓN DE LA DENSIDAD MAMARIA EN RELACIÓN A ESTUDIO ANTERIOR REALIZADO EN FECHA 19-10-17 EN ESTE MISMO SERVICIO.
CONCLUSIÓN:
- MAMAS CON ÁREAS DENSAS.
- CALCIFICACIONES CON CARACTERES BENIGNOS EN AMBAS MAMAS.
- BI-RADS 2 (Según la ACR).
RECOMENDACIONES:
- SE SUGIERE CORRELACIÓN CON ECOGRAFÍA MAMARIA DEBIDO AL PATRÓN MAMOGRÁFICO.